EDAD: 66 años
MOTIVO: Reducción mamaria bilateral
ANTECEDENTES FAMILIARES: Tía(s)
TERAPIA HORMONAL: No
ÚLTIMA MENSTRUACIÓN: hace 21 años
HIJOS: 0

MAMOGRAFÍA DIGITALIZADA BILATERAL CRÁNEO-CAUDAL Y MEDIO LATERAL OBLÍCUAS
Las mamas están compuestas por sectores dispersos de densidad fibroglandular (ACR tipo b).
En ambas mamas impresionan algunas áreas de distorsión de la arquitectura parenquimatosa, a correlacionar con antecedente quirúrgico de la paciente.
Se evidencian calcificaciones anulares difusas en ambas mamas.
No se visualizan calcificaciones sospechosas de malignidad.
Imágenes nodulares con caracteres ganglionares, en ambas regiones pectoaxilares.
No se cuenta con estudios previos para informe comparativo.
CONCLUSIÓN Y VALORACIÓN:
- Áreas de distorsión parenquimatosa en ambas mamas, en probable relación a cambios posquirúrgicos.
- Calcificaciones con caracteres benignos en ambas mamas.
- BI-RADS ® 2 (según la ACR).
RECOMENDACIONES:
- Se sugiere correlación con ecografía mamaria y control mamográfico anual.